Edad: 48 años
Indicación: Control
Historia familiar: No
Tratamiento hormonal: No
FUM: este mes
Hijos: 1
MAMOGRAFÍA DIGITALIZADA BILATERAL CRÁNEO-CAUDAL Y MEDIO LATERAL OBLÍCUAS
No se observan alteraciones cutáneas ni del pezón.
Las mamas se presentan heterogéneamente densas que podría ocultar algunos nódulos pequeños (ACR tipo c).
En el plano anterior de la mama derecha, se observa imagen nodular, la cual según la ectoscopía, correspondería a nevus cutáneo.
No se visualizan calcificaciones sospechosas.
Se evidencian calcificaciones puntiformes aisladas en ambas mamas y una redondeada en la mama derecha.
Imágenes nodulares con caracteres ganglionares en ambas regiones pectoaxilares.
Sin cambios significativos con respecto a mamografía anterior.
CONCLUSIÓN:
- Mamas con áreas densas.
- Calcificaciones con caracteres benignos en ambas mamas.
- BI-RADS ® 2 (según la ACR).
RECOMENDACIONES:
- Se sugiere correlación con ecografía mamaria debido al patrón mamográfico y control mamográfico anual.